EDAD: 52 años
MOTIVO DEL ESTUDIO: Primer control mamográfico
HISTORIA FAMILIAR: No
TRATAMIENTO HORMONAL: No
HIJOS: 2

MAMOGRAFÍA DIGITALIZADA BILATERAL CRÁNEO-CAUDAL Y MEDIO LATERAL OBLÍCUAS
No se observan alteraciones cutáneas ni del pezón.
Las mamas se presentan heterogéneamente densas que podría ocultar algunos nódulos pequeños (ACR tipo c).
En el CSE, plano posterior de la mama derecha, se visualiza una pequeña imagen nodular ovalada, isodensa, circunscrita, de 5 mm de diámetro mayor, con caracteres de ganglio linfático intramamario.
Se evidencian calcificaciones redondeadas difusas en ambas mamas.
No se visualizan calcificaciones sospechosas de malignidad.
Las regiones pectoaxilares abarcadas se presentan libres.
No se cuenta con estudios previos para informe comparativo.
CONCLUSIÓN Y VALORACIÓN:
- Mamas con áreas densas.
- Imagen nodular con carácter de GLI en la mama derecha.
- Calcificaciones con caracteres benignos en ambas mamas.
- BI-RADS ® 2 (según la ACR).
RECOMENDACIONES:
- Se sugiere correlación con ecografía mamaria debido al patrón mamográfico y control mamográfico anual.